EDAD: 53 años
MOTIVO: Control
HISTORIA FAMILIAR: No
TRATAMIENTO HORMONAL: No
FUM: hace 3 años
NÚMERO DE HIJOS: 4
MAMOGRAFÍA DIGITALIZADA BILATERAL CRÁNEO-CAUDAL Y MEDIO LATERAL OBLÍCUAS
No se observan alteraciones cutáneas ni del pezón.
Las mamas se presentan heterogéneamente densas que podría ocultar algunos nódulos pequeños (ACR tipo c).
Se evidencian calcificaciones vasculares incipientes en ambas mamas y una calcificación anular en la mama izquierda.
No se visualizan calcificaciones sospechosas de malignidad.
Las regiones pectoaxilares abarcadas se presentan libres.
Sin cambios significativos con respecto a mamografía anterior.
CONCLUSIÓN:
- Mamas con áreas densas.
Ecografía mamaria con la que contamos informa formaciones quísticas simples en ambas mamas y formación quística con finos tabiques en mama izquierda.
- Calcificaciones con caracteres benignos en ambas mamas.
- En confrontación mamográfica y ecográfica corresponde a BI-RADS ® 2 (según la ACR).
RECOMENDACIONES:
- Se sugiere control anual.